Edad: 37 años
Motivo: Primer control mamográfico
Antecedentes familiares: No
Tratamiento hormonal: No
FUM: este mes
Hijos: 5

MAMOGRAFÍA DIGITAL BILATERAL CRÁNEO-CAUDAL Y MEDIO LATERAL OBLÍCUAS
NO SE OBSERVAN ALTERACIONES CUTÁNEAS NI DEL MAMELÓN.
LAS MAMAS ESTÁN COMPUESTAS POR SECTORES DISPERSOS DE DENSIDAD FIBROGLANDULAR (MAMAS TIPO B).
EN EL CSE, PLANO POSTERIOR DE LA MAMA IZQUIERDA, SE VISUALIZA UNA IMAGEN NODULAR OVALADA, ISODENSA, CIRCUNSCRIPTA, DE 5 MM DE DIÁMETRO MAYOR, CON CARACTERES DE GANGLIO LINFÁTICO INTRAMAMARIO.
NO SE OBSERVAN CALCIFICACIONES SOSPECHOSAS.
SE EVIDENCIAN CALCIFICACIONES PUNTIFORMES AISLADAS EN AMBAS MAMAS.
IMÁGENES NODULARES CON CARACTERES GANGLIONARES EN LA REGIÓN PECTOAXILAR IZQUIERDA.
CONCLUSIÓN:
- IMAGEN NODULAR CON CARÁCTER DE GLI EN LA MAMA IZQUIERDA.
- CALCIFICACIONES CON CARACTERES BENIGNOS EN AMBAS MAMAS.
- BI-RADS 2 (Según la ACR).
RECOMENDACIONES:
- SE SUGIERE CONTROLES SEGÚN CRITERIO DEL MÉDICO TRATANTE.